EDAD: 40 años
MOTIVO DEL ESTUDIO: Control
HISTORIA FAMILIAR: No
TRATAMIENTO HORMONAL: No
NÚMERO DE HIJOS: 2
MAMOGRAFÍA DIGITAL BILATERAL CRÁNEO-CAUDAL Y MEDIO LATERAL OBLÍCUAS
NO SE OBSERVAN ALTERACIONES CUTÁNEAS NI DEL MAMELÓN.
LAS MAMAS ESTÁN COMPUESTAS POR SECTORES DISPERSOS DE DENSIDAD FIBROGLANDULAR, OBSERVÁNDOSE MAYOR CONFLUENCIA ESTROMAL EN AMBAS REGIONES RETROAREOLARES (TIPO B).
NO SE OBSERVAN CALCIFICACIONES SOSPECHOSAS.
IMÁGENES NODULARES CON CARACTERES GANGLIONARES EN AMBAS REGIONES PECTOAXILARES, ALGUNOS PARCIALMENTE VISUALIZADOS.
CONTAMOS CON MAMOGRAFÍA ANTERIOR REALIZADA EN EL 2015.
ECOGRAFÍA MAMARIA REALIZADA EN FECHA 05-08-2020 INFORMA ESTUDIO DENTRO DE LOS PARÁMETROS NORMALES.
CONCLUSIÓN:
- MAMOGRAFÍA DENTRO DE LOS PARÁMETROS NORMALES PARA LA EDAD DE LA PACIENTE.
- BI-RADS 1 (Según la ACR).
RECOMENDACIONES:
- SE SUGIERE CONTROLES HABITUALES.